EDAD: 42 años
INDICACIÓN: Control
HISTORIA FAMILIAR: No
TRATAMIENTO HORMONAL: No
FUM: este mes
HIJOS: 1

MAMOGRAFÍA DIGITALIZADA BILATERAL CRÁNEO-CAUDAL Y MEDIO LATERAL OBLÍCUAS
No se observan alteraciones cutáneas ni del pezón.
Las mamas están compuestas por sectores dispersos de densidad fibroglandular, observándose mayor confluencia estromal en ambos cuadrantes superoexternos (ACR tipo b).
No se visualizan calcificaciones sospechosas de malignidad.
Imagen nodular con carácter ganglionar, en la región pectoaxilar izquierda.
Sin cambios significativos con respecto a mamografía anterior.
IMPRESIÓN DIAGNÓSTICA Y VALORACIÓN:
- Mamografía dentro de los parámetros normales para la edad de la paciente.
- BI-RADS ® 1 (según la ACR).
RECOMENDACIONES:
- Se sugiere correlación con ecografía mamaria y control mamográfico anual.